Edad: 73 años
Motivo del estudio: Mastectomía derecha por Cancer
Antecedentes familiares: No
Terapia hormonal: No
Última menstruación: hace 28 años
Número de hijos: 3
MAMOGRAFÍA DIGITALIZADA IZQUIERDA CRÁNEO-CAUDAL, MEDIO LATERAL OBLÍCUA Y LATERAL ESTRICTA
No se observan alteraciones cutáneas ni del pezón.
La mama está compuesta por sectores dispersos de densidad fibroglandular (ACR tipo b).
En el CSE, plano medio, impresiona una imagen nodular ovalada, hipodensa, circunscrita, de 7 mm de diámetro mayor, ya delimitada en mamografía anterior.
No se visualizan calcificaciones sospechosas de malignidad.
Se evidencian calcificaciones vasculares incipientes, anulares y puntiformes aisladas.
La región pectoaxilar abarcada se presenta libres.
CONCLUSIÓN:
- Imagen nodular de aspecto benigno, sin cambios.
- Calcificaciones con caracteres benignos.
- Bi-rads 2 (según la ACR).
RECOMENDACIONES:
- Se sugiere correlación con ecografía mamaria y control mamográfico anual.